Edad: 46 años
Motivo: Control
Antecedentes familiares: No
Terapia hormonal: No
Última menstruación: este mes
Número de hijos: 2

MAMOGRAFÍA DIGITALIZADA BILATERAL CRÁNEO-CAUDAL Y MEDIO LATERAL OBLÍCUAS
No se observan alteraciones cutáneas ni del pezón.
Las mamas se presentan heterogéneamente densas en ambas regiones retroareolares, que podría ocultar algunos nódulos pequeños, el resto de las dos mamas se compone de sectores dispersos de densidad fibroglandular (ACR tipo c).
En el CSE, plano medio de la mama izquierda, se visualiza una imagen nodular ovalada, isodensa, circunscrita, de 8 mm de diámetro mayor, con caracteres de ganglio linfático intramamario.
Se evidencian calcificaciones vasculares incipientes y puntiformes aisladas en ambas mamas.
No se observan calcificaciones sospechosas de malignidad.
Imágenes nodulares con caracteres ganglionares en ambas regiones pectoaxilares.
Sin cambios significativos con respecto a mamografía anterior.
CONCLUSIÓN:
- Mamas con áreas densas.
- Imagen nodular con carácter de GLI en la mama izquierda.
- Calcificaciones con caracteres benignos en ambas mamas.
- Bi-rads ® 2 (según la ACR).
RECOMENDACIONES:
- Se sugiere correlación con ecografía mamaria debido al patrón mamográfico y control mamográfico anual.